Edad: 25 años
Indicación: Primer control mamográfico
Antecedentes familiares: Abuela(s)
Tratamiento hormonal: No
Última menstruación: este mes
Hijos: 0
MAMOGRAFÍA DIGITAL BILATERAL CRÁNEO-CAUDAL Y MEDIO LATERAL OBLÍCUAS
NO SE OBSERVAN ALTERACIONES CUTÁNEAS NI DEL MAMELÓN.
LAS MAMAS SE PRESENTAN HETEROGÉNEAMENTE DENSAS QUE PODRÍAN OCULTAR ALGUNOS NÓDULOS PEQUEÑOS (MAMAS TIPO C).
NO SE OBSERVAN CALCIFICACIONES SOSPECHOSAS.
IMÁGENES NODULARES CON CARACTERES GANGLIONARES EN LA REGIÓN PECTOAXILAR IZQUIERDA.
EN AMBAS REGIONES PECTOAXILARES IMPRESIONA ESTROMA MAMARIO ESCASO COMPATIBLE CON MAMA SUPERNUMERARIA TIPO IV (CLASIFICACIÓN DE KAJAVA).
CONCLUSIÓN:
- MAMAS CON ÁREAS DENSAS.
- IMAGEN SUGERENTE DE MAMA AXILAR BILATERAL.
- BI-RADS 1 (Según la ACR).
RECOMENDACIONES:
- SE SUGIERE CORRELACIÓN CON ECOGRAFÍA MAMARIA DEBIDO AL PATRÓN MAMOGRÁFICO.